Edad: 50 años
Indicación: Control
Historia familiar: Tía(s)
Tratamiento hormonal: No
Última menstruación: hace 6 meses
Hijos: 2

MAMOGRAFÍA DIGITAL BILATERAL CRÁNEO-CAUDAL Y MEDIO LATERAL OBLÍCUAS
NO SE OBSERVAN ALTERACIONES CUTÁNEAS NI DEL MAMELÓN.
LAS MAMAS ESTÁN COMPUESTAS POR SECTORES DISPERSOS DE DENSIDAD FIBROGLANDULAR (MAMAS TIPO B).
EN LA UNIÓN DE CUADRANTES EXTERNOS, PLANO MEDIO DE LA MAMA DERECHA, IMPRESIONA UNA IMAGEN NODULAR OVALADA, ISODENSA Y DE MÁRGENES OSCURECIDOS, QUE MIDE 5 MM DE DIÁMETRO MAYOR. OTRA IMAGEN DE SIMILARES CARACTERÍSTICAS, SE VISUALIZA EN LA INCIDENCIA MLO, REGIÓN SUPERIOR DE LA MISMA MAMA, CIRCUNSCRITA, DE 6 MM DE DIÁMETRO MAYOR, CON CARACTERES DE GANGLIO LINFÁTICO INTRAMAMARIO.
SE OBSERVAN CALCIFICACIONES CON CARACTERES DE BENIGNIDAD EN AMBAS MAMAS.
IMÁGENES NODULARES VISUALIZADOS PARCIALMENTE, CON CARACTERES GANGLIONARES, EN LA REGIÓN PECTOAXILAR DERECHA.
EN ESTUDIO ACTUAL EVIDENCIAMOS UNA LIGERA DISMINUCIÓN DE LA DENSIDAD MAMARIA Y DOS IMÁGENES NODULARES EN LA MAMA DERECHA, NO DELIMITADAS EN MAMOGRAFÍA ANTERIOR REALIZADA EN FECHA 22-04-20 EN ESTE MISMO SERVICIO.
CONCLUSIÓN:
- IMAGEN NODULAR DE NATURALEZA A DETERMINAR EN MAMA DERECHA.
- IMAGEN NODULAR CON CARÁCTER DE GLI EN MAMA DERECHA.
- CALCIFICACIONES CON CARACTERES BENIGNOS EN AMBAS MAMAS.
- BI-RADS 0 (Según la ACR). Requerirá de estudio complementario.
RECOMENDACIONES:
- SE SUGIERE ECOGRAFÍA MAMARIA PARA POSTERIOR RECATEGORIZACIÓN.